Edad: 40 años
Indicación: Control
Antecedentes familiares: No
Tratamiento hormonal: No
FUM: este mes
Hijos: 3

MAMOGRAFÍA DIGITALIZADA BILATERAL CRÁNEO-CAUDAL Y MEDIO LATERAL OBLÍCUAS
NO SE OBSERVAN ALTERACIONES CUTÁNEAS NI DEL PEZÓN.
LAS MAMAS SE PRESENTAN HETEROGÉNEAMENTE DENSAS QUE PODRÍA OCULTAR ALGUNOS NÓDULOS PEQUEÑOS (MAMAS TIPO C).
EN EL CSE, PLANO POSTERIOR DE LA MAMA IZQUIERDA, SE VISUALIZA UNA IMAGEN NODULAR OVALADA, ISODENSA, CIRCUNSCRITA, DE 7 MM DE DIÁMETRO MAYOR. OTRA IMAGEN DE SIMILARES CARACTERÍSTICAS SE EVIDENCIA EN LA INCIDENCIA MLO, REGIÓN SUPERIOR, PLANO POSTERIOR DE LA MAMA DERECHA, Y MIDE 6 MM DE DIÁMETRO MAYOR, AMBAS CON CARACTERES DE GANGLIOS LINFÁTICOS INTRAMAMARIOS.
NO SE OBSERVAN CALCIFICACIONES SOSPECHOSAS.
EN LA REGIÓN PECTOAXILAR DERECHA, IMPRESIONA ESTROMA MAMARIO ESCASO, COMPATIBLE CON MAMA SUPERNUMERARIA TIPO IV (CLASIFICACIÓN DE KAJAVA).
LAS REGIONES PECTOAXILARES ABARCADAS SE PRESENTAN LIBRES.
CONCLUSIÓN:
- MAMAS CON ÁREAS DENSAS.
- IMÁGENES NODULARES CON CARACTERES DE GLI EN AMBAS MAMAS.
- IMAGEN SUGERENTE DE MAMA AXILAR DERECHA.
- BI-RADS 2 (Según la ACR).
RECOMENDACIONES:
- SE SUGIERE CORRELACIÓN CON ECOGRAFÍA MAMARIA DEBIDO AL PATRÓN MAMOGRÁFICO.